Edad: 69 años
Indicación: Control
Antecedentes familiares: No
Terapia hormonal: T4
Última menstruación: hace 19 años
Hijos: 3
MAMOGRAFÍA DIGITALIZADA BILATERAL CRÁNEO-CAUDAL Y MEDIO LATERAL OBLÍCUAS
No se observan alteraciones cutáneas. Impresiona pezón umbilicado bilateral.
Las mamas están compuestas por sectores dispersos de densidad fibroglandular (ACR tipo b).
Se evidencian calcificaciones puntiformes aisladas en ambas mamas.
No se visualizan calcificaciones sospechosas de malignidad.
Imágenes nodulares con caracteres ganglionares, en la región pectoaxilar derecha.
Sin cambios significativos con respecto a mamografías anteriores.
CONCLUSIÓN Y VALORACIÓN:
- Calcificaciones con caracteres benignos en ambas mamas.
- BI-RADS ® 2 (según la ACR).
RECOMENDACIONES:
- Se sugiere control anual.